Edad: 46 años
Motivo del estudio: Nódulos en ambas mamas
Antecedentes familiares: Tía(s)
Tratamiento hormonal: No
Última menstruación: el mes pasado
Hijos: 1

MAMOGRAFÍA DIGITAL BILATERAL CRÁNEO-CAUDAL Y MEDIO LATERAL OBLÍCUAS
Las mamas son muy densas, lo que disminuye la sensibilidad mamográfica (tipo d).
En ambas mamas se visualizan varias imágenes nodulares ovaladas, isodensas y de márgenes oscurecidos, las de mejor delimitación y mayor tamaño se ubican en el CSE, plano medio-posterior de la mama derecha, de aproximadamente 25 mm y en la unión de cuadrantes superiores, plano posterior de la mama izquierda y mide aproximadamente 27 mm de diámetro mayor, las cuales impresionan aumentadas de tamaño en relación a mamografías anteriores.
No se observan calcificaciones sospechosas.
Se evidencian calcificaciones puntiformes aisladas en ambas mamas.
Imágenes nodulares con caracteres ganglionares en ambas regiones pectoaxilares.
CONCLUSIÓN:
- Mamas densas.
- Calcificaciones con caracteres benignos en ambas mamas.
- Imágenes nodulares en ambas mamas, las cuales, según ecografía mamaria previa, corresponderían a quistes simples. Bi-rads 2 (según la ACR).
RECOMENDACIONES:
- se sugiere correlación con ecografía mamaria actualizada y control mamográfico según criterio del médico tratante.